Edad: 43 años
Motivo: Nódulo palpable en la mama derecha
Antecedentes familiares: Madre
Terapia hormonal: Si
Última menstruación: hace 5 años
Hijos: 2
MAMOGRAFÍA DIGITALIZADA BILATERAL CRÁNEO-CAUDAL Y MEDIO LATERAL OBLÍCUAS
No se observan alteraciones cutáneas ni del pezón.
Las mamas se presentan heterogéneamente densas que podrían ocultar algunos nódulos pequeños (ACR tipo c).
En el CII, plano medio de la mama derecha, se visualiza una opacidad nodular ovalada, isodensa y de márgenes oscurecidos, de 15 mm de diámetro mayor, ya delimitada en mamografía anterior.
No se observan calcificaciones sospechosas de malignidad.
Se evidencian calcificaciones puntiformes aisladas en ambas mamas.
Imágenes nodulares con caracteres ganglionares en ambas regiones pectoaxilares, algunos parcialmente visualizados.
CONCLUSIÓN Y VALORACIÓN:
- Mamas con áreas densas.
- Opacidad nodular de naturaleza a determinar en la mama derecha.
- Calcificaciones con caracteres benignos en ambas mamas.
- BI-RADS ® 0 (según la ACR).
RECOMENDACIONES:
- Se sugiere ecografía mamaria para posterior recategorización.